Edad: 45 años
Motivo: Prótesis mamaria
Historia familiar: No
Tratamiento hormonal: No
FUM: hace más de 1 año
Número de hijos: 2
MAMOGRAFÍA DIGITALIZADA BILATERAL CRÁNEO-CAUDAL, MEDIO LATERAL OBLÍCUA Y TÉCNICA DE EKLUND EN INCIDENCIA CC
Mamas con prótesis de ubicación retroglandular.
Las mamas están compuestas por sectores dispersos de densidad fibroglandular (mamas tipo b).
Los implantes se presentan íntegros, sin deformaciones ni desplazamientos.
No se observan calcificaciones sospechosas.
Imágenes nodulares con caracteres ganglionares, en ambas regiones pectoaxilares.
CONCLUSIÓN:
-   MAMAS CON PROTESIS.
-  BI-RADS 2 (Según la ACR).
RECOMENDACIONES:
- SUEGERIMOS COMPLEMENTAR EL ESTUDIO CON ECOGRAFÍA MAMARIA.